Edad: 49 años
Motivo del estudio: Control
Antecedentes familiares: No
Tratamiento hormonal: No
FUM: hace más de 1 año
Hijos: 7
MAMOGRAFÍA DIGITALIZADA BILATERAL CRÁNEO-CAUDAL Y MEDIO LATERAL OBLÍCUAS
NO SE OBSERVAN ALTERACIONES CUTÁNEAS NI DEL PEZÓN.
LAS MAMAS ESTÁN COMPUESTAS POR SECTORES DISPERSOS DE DENSIDAD FIBROGLANDULAR (MAMAS TIPO B).
NO SE OBSERVAN CALCIFICACIONES SOSPECHOSAS.
SE VISUALIZAN CALCIFICACIONES PUNTIFORMES AISLADAS EN AMBAS MAMAS.
IMÁGENES NODULARES CON CARACTERES GANGLIONARES EN AMBAS REGIONES PECTOAXILARES.
EN ESTUDIO ACTUAL IMPRESIONA UNA DISMINUCIÓN DE LA DENSIDAD MAMARIA EN COMPARACIÓN CON MAMOGRAFÍAS ANTERIORES.
CONCLUSIÓN:
- CALCIFICACIONES CON CARACTERES BENIGNOS EN AMBAS MAMAS.
- BI-RADS 2 (Según la ACR).
RECOMENDACIONES:
- SE SUGIERE CONTROL MAMOGRÁFICO ANUAL.